Edad: 68 años
Indicación: Control
Antecedentes familiares: No
Tratamiento hormonal: T4
Última menstruación: hace 30 años
Número de hijos: 5
MAMOGRAFÍA DIGITALIZADA BILATERAL CRÁNEO-CAUDAL Y MEDIO LATERAL OBLÍCUAS
No se observan alteraciones cutáneas ni del pezón.
Las mamas están compuestas por sectores dispersos de densidad fibroglandular (ACR tipo b).
Se evidencian calcificaciones vasculares incipientes en ambas mamas y una calcificación redondeada en la mama derecha.
No se visualizan calcificaciones sospechosas de malignidad.
Imágenes nodulares con caracteres ganglionares en ambas regiones pectoaxilares.
Regiones pectoaxilares ligeramente prominentes, a expensas de tejido adiposo.
No se cuenta con estudios previos para informe comparativo.
CONCLUSIÓN Y VALORACIÓN:
- Calcificaciones con caracteres benignos en ambas mamas.
- BI-RADS ® 2 (según la ACR).
RECOMENDACIONES:
- Se sugiere control anual.